Edad: 54 años
Indicación: Nódulo palpable en mama derecha
Antecedentes familiares: No
Terapia hormonal: No
Última menstruación: hace 2 años
Número de hijos: 3

MAMOGRAFÍA DIGITALIZADA BILATERAL CRÁNEO-CAUDAL Y MEDIO LATERAL OBLÍCUAS
No se observan alteraciones cutáneas ni del pezón.
Las mamas están compuestas por sectores dispersos de densidad fibroglandular (ACR tipo b).
En la incidencia MLO, región superior, plano posterior de la mama derecha, llama la atención imagen nodular ovalada, hiperdensa y de margen indistinto, de aproximadamente 24 mm de diámetro mayor, y la cual requerirá de evaluación complementaria.
Se evidencian calcificaciones redondeadas aisladas en ambas mamas.
Imágenes nodulares con caracteres ganglionares en ambas regiones pectoaxilares, una de ellas, ubicada en el lado derecho y visualizada parcialmente, impresiona de densidad aumentada.
No se cuenta con estudios anteriores para informe comparativo.
CONCLUSIÓN Y VALORACIÓN:
- Imagen nodular sospechosa en mama derecha.
- BI-RADS ® 0 (según la ACR).
RECOMENDACIONES:
- Se sugiere ecografía mamaria para posterior recategorización.